Edad: 53 años
Motivo del estudio: Punción de ambas mamas
Historia familiar: Abuela(s)
Tratamiento hormonal: No
FUM: hace 1 año
Hijos: 2

MAMOGRAFÍA DIGITALIZADA BILATERAL CRÁNEO-CAUDAL Y MEDIO LATERAL OBLÍCUAS
No se observan alteraciones cutáneas ni del pezón.
Las mamas se presentan heterogéneamente densas que podría ocultar algunos nódulos pequeños (ACR tipo c).
En la incidencia MLO, región retroareolar de la mama izquierda, impresiona un área de asimetría, la cual requerirá de evaluación complementaria.
No se visualizan calcificaciones sospechosas.
Se evidencian calcificaciones aisladas, con caracteres de benignidad, en ambas mamas.
Imágenes nodulares con caracteres ganglionares en ambas regiones pectoaxilares.
CONCLUSIÓN:
- Mamas con áreas densas.
- Área de asimetría en mama izquierda.
- Calcificaciones con caracteres benignos en ambas mamas.
- BI-RADS ® 0 (según la ACR).
RECOMENDACIONES:
- Se sugiere ecografía mamaria para posterior recategorización.